Edad: 39 años
Motivo del estudio: Prótesis mamaria desde hace 7 años
Antecedentes familiares: No
Tratamiento hormonal: ACO
FUM: este mes
Hijos: 3

MAMOGRAFÍA DIGITALIZADA BILATERAL CRÁNEO-CAUDAL, MEDIO LATERAL OBLÍCUA Y TÉCNICA DE EKLUND EN INCIDENCIAS CC
Mamas con prótesis de ubicación retroglandular.
Las mamas están compuestas por sectores dispersos de densidad fibroglandular (ACR tipo b).
Los implantes se presentan íntegros, sin deformaciones ni desplazamientos.
Se evidencian calcificaciones redondeadas aisladas en ambas mamas.
No se observan calcificaciones sospechosas de malignidad.
Imágenes nodulares con caracteres ganglionares, en ambas regiones pectoaxilares.
No se cuenta con mamografía anterior para informe comparativo.
CONCLUSIÓN:
- Mamas con prótesis.
- Calcificaciones con caracteres benignos en ambas mamas.
Ecografía mamaria previa informa mamas con prótesis, la del lado derecho con ondulaciones.
- BI-RADS ® 2 (según la ACR).
RECOMENDACIONES:
- Sugerimos control mamográfico y ecográfico anual.